Edad: 75 años
Indicación: Mastectomía derecha por Cancer – Control
Historia familiar: Hermana(s)
Tratamiento hormonal: No
FUM: hace 34 años
Número de hijos: 6
MAMOGRAFÍA DIGITALIZADA IZQUIERDA CRÁNEO-CAUDAL, MEDIO LATERAL OBLÍCUA Y LATERAL ESTRICTA
NO SE OBSERVAN ALTERACIONES CUTÁNEAS NI DEL PEZÓN.
LA MAMA ESTÁ COMPUESTA POR SECTORES DISPERSOS DE DENSIDAD FIBROGLANDULAR (MAMA TIPO B).
EN EL CII, PLANO MEDIO, SE VISUALIZA CALCIFICACIONES GROSERAS, EN “PALOMITAS DE MAÍZ”, COMPATIBLE CON FIBROADENOMA INVOLUTIVO CALCIFICADO.
NO SE OBSERVAN CALCIFICACIONES SOSPECHOSAS.
SE EVIDENCIAN CALCIFICACIONES VASCULARES, LINEALES GRUESAS Y ANULARES.
IMÁGENES NODULARES CON CARACTERES GANGLIONARES EN LA REGIÓN PECTOAXILAR.
CONCLUSIÓN:
- IMAGEN COMPATIBLE CON FIBROADENOMA INVOLUTIVO CALCIFICADO.
- CALCIFICACIONES CON CARACTERES BENIGNOS.
- BI-RADS 2 (Según la ACR).
RECOMENDACIONES:
- SUGERIMOS CORRELACIÓN CON ECOGRAFÍA MAMARIA Y CONTROL MAMOGRÁFICO ANUAL.